Edad: 59 años
Motivo del estudio: Control
Antecedentes familiares: Madre
Tratamiento hormonal: No
FUM: hace 10 años
Número de hijos: 5

MAMOGRAFÍA DIGITAL BILATERAL CRÁNEO-CAUDAL Y MEDIO LATERAL OBLÍCUAS
NO SE OBSERVAN ALTERACIONES CUTÁNEAS NI DEL MAMELÓN.-
LAS MAMAS ESTÁN COMPUESTAS POR SECTORES DISPERSOS DE DENSIDAD FIBROGLANDULAR (MAMAS TIPO B).-
EN EL CSE, PLANO MEDIO DE LA MAMA DERECHA, SE OBSERVA UN ÁREA DE ASIMETRÍA FOCAL, SUGERENTE DE ESTUDIO COMPLEMENTARIO.-
NO SE OBSERVAN CALCIFICACIONES SOSPECHOSAS.-
IMÁGENES NODULARES CON CARACTERES GANGLIONARES, DE ASPECTO HABITUAL, EN AMBAS REGIONES PECTOAXILARES.-
CONCLUSIÓN:
- ÁREA DE DENSIDAD FOCAL ASIMÉTRICA EN MAMA DERECHA.-
- BI-RADS 0 (Según la ACR).
RECOMENDACIONES:
- SE SUGIERE CORRELACIÓN CON ECOGRAFÍA MAMARIA Y CON ESTUDIOS ANTERIORES PARA POSTERIOR RECATEGORIZACIÓN.-